EDAD: 77 años
MOTIVO DEL ESTUDIO: Control
HISTORIA FAMILIAR: No
TRATAMIENTO HORMONAL: No
ÚLTIMA MENSTRUACIÓN: hace 37 años
NÚMERO DE HIJOS: 6
MAMOGRAFÍA DIGITAL BILATERAL CRÁNEO-CAUDAL Y MEDIO LATERAL OBLÍCUAS
LAS MAMAS SE PRESENTAN HETEROGÉNEAMENTE DENSAS QUE PODRÍAN OCULTAR ALGUNOS NÓDULOS PEQUEÑOS (MAMAS TIPO C).
EN AMBAS MAMAS SE IMPRESIONAN VARIAS OPACIDADES NODULARES OVALADAS, ISODENSAS, ALGUNAS CIRCUNSCRITAS Y OTRAS DE MÁRGENES OSCURECIDOS, QUE MIDEN ENTRE 4 Y 8 MM DE DIÁMETRO MAYOR
EN EL CSE, PLANO POSTERIOR DE LA MAMA IZQUIERDA, SE VISUALIZA UNA IMAGEN NODULAR OVALADA, ISODENSA, CIRCUNSCRITA, DE 6 MM DE DIÁMETRO MAYOR, CON CARACTERES DE GANGLIO LINFÁTICO INTRAMAMARIO.
NO SE OBSERVAN CALCIFICACIONES SOSPECHOSAS.
SE EVIDENCIAN CALCIFICACIONES VASCULARES INCIPIENTES Y REDONDEADAS AISLADAS EN AMBAS MAMAS Y ANULARES EN LA MAMA DERECHA.
IMÁGENES NODULARES CON CARACTERES GANGLIONARES EN AMBAS REGIONES PECTOAXILARES.
SIN CAMBIOS SIGNIFICATIVOS CON RESPECTO A MAMOGRAFÍA ANTERIOR.
CONCLUSIÓN:
- MAMAS CON ÁREAS DENSAS.
- IMÁGENES NODULARES DE NATURALEZA A DETERMINAR EN AMBAS MAMAS.
- IMAGEN NODULAR CON CARÁCTER DE GLI EN LA MAMA IZQUIERDA.
- CALCIFICACIONES CON CARACTERES BENIGNOS EN AMBAS MAMAS.
- BI-RADS 0 (Según la ACR). Requerirá de estudio complementario.
RECOMENDACIONES:
- SE SUGIERE ECOGRAFÍA MAMARIA PARA POSTERIOR RECATEGORIZACIÓN.